EDAD: 77 años
MOTIVO DEL ESTUDIO: Primer control mamográfico
HISTORIA FAMILIAR: No
TERAPIA HORMONAL: No
FUM: hace 31 años
HIJOS: 7
MAMOGRAFÍA DIGITALIZADA BILATERAL CRÁNEO-CAUDAL Y MEDIO LATERAL OBLÍCUAS
Las mamas están compuestas por tejido adiposo casi en su totalidad (ACR tipo a).
En el CSE, plano posterior de la mama izquierda, llama la atención imagen nodular irregular, hiperdensa y de margen espiculado, de aproximadamente 19 mm de diámetro, mejor delimitada en la incidencia MLO, asociada a retracción cutánea y del parénquima adyacente.
Se evidencian calcificaciones vasculares en ambas mamas.
Imágenes nodulares visualizados parcialmente, con caracteres ganglionares, en ambas regiones pectoaxilares, las del lado izquierdo impresionan de densidad aumentada y morfología alteradas.
No se cuenta con estudios previos para informe comparativo.
CONCLUSIÓN:
- Imagen nodular sospechosa en mama izquierda.
- Adenopatía pectoaxilar izquierda.
- BI-RADS ® 5 (según la ACR).
RECOMENDACIONES:
- Se sugiere ecografía mamaria y caracterización histológica de la lesión.